Edad: 72 años
Indicación: Control
Antecedentes familiares: Hermana(s)
Terapia hormonal: No
FUM: hace 24 años
Número de hijos: 3
MAMOGRAFÍA DIGITALIZADA BILATERAL CRÁNEO-CAUDAL Y MEDIO LATERAL OBLÍCUAS
No se observan alteraciones cutáneas ni del pezón.
Las mamas están compuestas por tejido adiposo casi en su totalidad (ACR tipo a).
En el CSE, plano posterior de la mama derecha se visualiza una pequeña imagen nodular ovalada, isodensa, circunscripta, de 4 mm de diámetro mayor, con caracteres de ganglio linfático intramamario.
Se evidencian calcificaciones vasculares incipientes en ambas mamas.
No se observan calcificaciones sospechosas de malignidad.
Las regiones pectoaxilares abarcadas se presentan libres.
Sin cambios significativos con respecto a mamografía anterior.
CONCLUSIÓN:
- Imagen nodular con carácter de GLI en mama derecha.
- Calcificaciones con caracteres benignos en ambas mamas.
- Bi-rads 2 (según la ACR).
RECOMENDACIONES:
- Se sugiere control mamográfico anual.